Edad: 63 años
Indicación: Control
Antecedentes familiares: Tía(s)
Tratamiento hormonal: No
Última menstruación: hace 10 años
Hijos: 5

MAMOGRAFÍA DIGITALIZADA BILATERAL CRÁNEO-CAUDAL Y MEDIO LATERAL OBLÍCUAS
NO SE OBSERVAN ALTERACIONES CUTÁNEAS NI DEL PEZÓN.
LAS MAMAS ESTÁN COMPUESTAS POR SECTORES DISPERSOS DE DENSIDAD FIBROGLANDULAR (MAMAS TIPO B).
EN LA MAMA IZQUIERDA IMPRESIONAN ALGUNAS PEQUEÑAS OPACIDADES NODULARES OVALADAS, ISODENAS, CIRCUNSCRITAS, QUE MIDEN ENTRE 3 Y 6 MM DE DIÁMETRO MAYOR.
NO SE OBSERVAN CALCIFICACIONES SOSPECHOSAS.
SE VISUALIZAN CALCIFICACIONES REDONDEADAS AISLADAS EN AMBAS MAMAS.
IMÁGENES NODULARES CON CARACTERES GANGLIONARES EN AMBAS REGIONES PECTOAXILARES.
REGIÓN PECTOAXILAR IZQUIERDA PROMINENTE, A EXPENSAS DE TEJIDO ADIPOSO.
CONCLUSIÓN:
- OPACIDADES NODULARES DE NATURALEZA A DETERMINAR EN LA MAMA IZQUIERDA.
- CALCIFICACIONES CON CARACTERES BENIGNOS EN AMBAS MAMAS.
- BI-RADS 0 (Según la ACR). Requerirá de estudio complementario.
RECOMENDACIONES:
- SE SUGIERE ECOGRAFÍA MAMARIA PARA POSTERIOR RECATEGORIZACIÓN.